EDAD: 70 años
MOTIVO: Nódulo palpable en mama derecha
ANTECEDENTES FAMILIARES: No
TRATAMIENTO HORMONAL: No
ÚLTIMA MENSTRUACIÓN: hace 26 años
NÚMERO DE HIJOS: 5

MAMOGRAFÍA DIGITALIZADA BILATERAL CRÁNEO-CAUDAL Y MEDIO LATERAL OBLÍCUAS
No se observan alteraciones cutáneas ni del pezón.
Las mamas están compuestas por sectores dispersos de densidad fibroglandular (ACR tipo b).
En el CII, plano medio de la mama derecha, llama la atención una imagen nodular ovalada, hiperdensa y de márgenes indistintos, de aproximadamente 24 mm de diámetro mayor.
Se evidencian calcificaciones vasculares en ambas mamas.
No se visualizan calcificaciones sospechosas de malignidad.
Imágenes nodulares con caracteres ganglionares en ambas regiones pectoaxilares, uno de ellos, ubicado en el lado derecho, impresiona de densidad aumentada y de morfología alterada.
No se cuenta con estudios previos para informe comparativo.
CONCLUSIÓN Y VALORACIÓN:
- Imagen nodular sospechosa en mama derecha.
- Adenopatía pectoaxilar derecha.
- BI-RADS ® 0 (según la ACR). Requerirá de estudio complementario.
RECOMENDACIONES:
- Se sugiere ecografía mamaria para posterior recategorización.